Edad: 60 años
Motivo: Nódulo en mama derecha?
Antecedentes familiares: No
Tratamiento hormonal: No
FUM: hace 4 años
Número de hijos: 2

MAMOGRAFÍA DIGITAL BILATERAL CRÁNEO-CAUDAL Y MEDIO LATERAL OBLÍCUAS
NO SE OBSERVAN ALTERACIONES CUTÁNEAS NI DEL MAMELÓN.
LAS MAMAS SE PRESENTAN HETEROGÉNEAMENTE DENSAS QUE PODRÍA OCULTAR ALGUNOS NÓDULOS PEQUEÑOS, OBSERVÁNDOSE MAYOR CONFLUENCIA ESTROMAL EN AMBAS REGIONES RETROAREOLARES (MAMAS TIPO C).
NO SE OBSERVAN CALCIFICACIONES SOSPECHOSAS.
SE VISUALIZAN CALCIFICACIONES VASCULARES INCIPIENTES, ANULARES Y PUNTIFORMES AISLADAS EN AMBAS MAMAS.
IMÁGENES NODULARES CON CARACTERES GANGLIONARES EN LA REGIÓN PECTOAXILAR IZQUIERDA.
CONTAMOS CON MAMOGRAFÍA Y ECOGRAFÍAS ANTERIORES REALIZADAS EN EL 2015 QUE INFORMAN ESTUDIO DENTRO DE LOS PARÁMETROS NORMALES.
CONCLUSIÓN:
- MAMAS CON ÁREAS DENSAS.
- CALCIFICACIONES CON CARACTERES BENIGNOS EN AMBAS MAMAS.
- BI-RADS 2 (Según la ACR).
RECOMENDACIONES:
- SE SUGIERE ECOGRAFÍA MAMARIA ACTUALIZADA DEBIDO AL PATRÓN MAMOGRÁFICO Y A LOS ANTECEDENTES DE LA PACIENTE.